EDAD: 44 años
MOTIVO: Control
HISTORIA FAMILIAR: No
TRATAMIENTO HORMONAL: No
FUM: este mes
HIJOS: 2
MAMOGRAFÍA DIGITALIZADA BILATERAL CRÁNEO-CAUDAL Y MEDIO LATERAL OBLÍCUAS
NO SE OBSERVAN ALTERACIONES CUTÁNEAS NI DEL PEZÓN.
LAS MAMAS SON MUY DENSAS, LO QUE DISMINUYE LA SENSIBILIDAD MAMOGRÁFICA (MAMAS TIPO D).
NO SE OBSERVAN CALCIFICACIONES SOSPECHOSAS.
SE VISUALIZA UNA CALCIFICACIÓN ANULAR EN LA MAMA DERECHA.
IMÁGENES NODULARES CON CARACTERES GANGLIONARES, EN LA REGIÓN PECTOAXILAR IZQUIERDA.
ECOGRAFÍA MAMARIA PREVIA INFORMA MAMAS ECOGRÁFICAMENTE NORMALES.
CONCLUSIÓN:
- MAMAS DENSAS.
- CALCIFICACIÓN CON CARÁCTER BENIGNO EN LA MAMA DERECHA.
- BI-RADS 2 (Según la ACR).
RECOMENDACIONES:
- SE SUGIERE CORRELACIÓN CON ECOGRAFÍA MAMARIA ACTUALIZADA DEBIDO AL PATRÓN MAMOGRÁFICO.